Edad: 51 años
Motivo: Control
Antecedentes familiares: No
Terapia hormonal: No
Última menstruación: hace 6 años
Hijos: 3
MAMOGRAFÍA DIGITALIZADA BILATERAL CRÁNEO-CAUDAL Y MEDIO LATERAL OBLÍCUAS
No se observan alteraciones cutáneas ni del pezón.
Las mamas están compuestas por tejido adiposo casi en su totalidad (ACR tipo a).
En el CSE, plano posterior de ambas mamas, se visualizan dos pequeñas imágenes nodulares redondeadas, isodensas, circunscritas, la del lado derecho de 4 mm y la del izquierdo de 3 mm de diámetro, con caracteres de ganglios linfáticos intramamarios.
Se evidencian calcificaciones puntiformes aisladas en ambas mamas.
Se evidencian calcificaciones vasculares en ambas mamas.
No se visualizan calcificaciones sospechosas de malignidad.
Imágenes nodulares con caracteres ganglionares, en ambas regiones pectoaxilares.
No se cuenta con mamografía previa para informe comparativo.
Ecografía mamaria con la que contamos informa estudio sin hallazgos de interés.
IMPRESIÓN DIAGNÓSTICA Y VALORACIÓN:
- Imágenes nodulares con caracteres de GLI en ambas mamas.
- Calcificaciones con caracteres benignos en ambas mamas.
- BI-RADS ® 2 (según la ACR).
RECOMENDACIONES:
- Se sugiere control mamográfico anual.